EDAD: 40 años
MOTIVO DEL ESTUDIO: Paciente refiere cirugía de mama izquierda por nódulo hace 8 años
HISTORIA FAMILIAR: No
TRATAMIENTO HORMONAL: No
ÚLTIMA MENSTRUACIÓN: este mes
HIJOS: 2

MAMOGRAFÍA DIGITALIZADA BILATERAL CRÁNEO-CAUDAL Y MEDIO LATERAL OBLÍCUAS
Las mamas se presentan heterogéneamente densas que podría ocultar algunos nódulos pequeños (mamas tipo c).
No se observan calcificaciones sospechosas.
Imágenes nodulares con caracteres ganglionares en ambas regiones pectoaxilares.
CONCLUSIÓN:
- Mamas con áreas densas.
- Bi-rads 1 (según la ACR).
RECOMENDACIONES:
- Se sugiere correlación con ecografía mamaria debido al patrón mamográfico.